Edad: 67 años
Motivo del estudio: Control
Antecedentes familiares: No
Tratamiento hormonal: No
FUM: hace 22 años
Hijos: 3

MAMOGRAFÍA DIGITAL BILATERAL CRÁNEO-CAUDAL Y MEDIO LATERAL OBLÍCUAS
NO SE OBSERVAN ALTERACIONES CUTÁNEAS NI DEL MAMELÓN.
LAS MAMAS ESTÁN COMPUESTAS POR TEJIDO ADIPOSO CASI EN SU TOTALIDAD (MAMAS TIPO A).
EN LA REGIÓN RETROAREOLAR DE LA MAMA DERECHA, SE VISUALIZA UN ÁREA DE ASIMETRÍA FOCAL, LA CUAL REQUERIRÁ DE EVALUACIÓN COMPLEMENTARIA.
NO SE OBSERVAN CALCIFICACIONES SOSPECHOSAS.
SE EVIDENCIAN CALCIFICACIONES PUNTIFORMES AISLADAS EN AMBAS MAMAS.
IMÁGENES NODULARES CON CARACTERES GANGLIONARES EN AMBAS REGIONES PECTOAXILARES.
CONCLUSIÓN:
- ÁREA DE ASIMETRÍA FOCAL EN MAMA DERECHA.
- CALCIFICACIONES CON CARACTERES BENIGNOS EN AMBAS MAMAS.
- BI-RADS 0 (Según la ACR). Requerirá de estudio complementario.
RECOMENDACIONES:
- SE SUGIERE ECOGRAFÍA MAMARIA PARA POSTERIOR RECATEGORIZACIÓN.